Edad: 41 años
Indicación: Microcalcificaciones en mama izquierda - Control
Antecedentes familiares: Tía(s)
Terapia hormonal: No
FUM: este mes
Hijos: 2

MAMOGRAFÍA DIGITAL BILATERAL CRÁNEO-CAUDAL Y MEDIO LATERAL OBLÍCUAS
NO SE OBSERVAN ALTERACIONES CUTÁNEAS NI DEL MAMELÓN.
LAS MAMAS SE PRESENTAN HETEROGÉNEAMENTE DENSAS QUE PODRÍAN OCULTAR ALGUNOS NÓDULOS PEQUEÑOS (MAMAS TIPO C).
SE EVIDENCIAN CALCIFICACIONES REDONDEADAS AISLADAS EN AMBAS MAMAS Y UN GRUPO DE CALCIFICACIONES ANULARES EN EL CSI, PLANO MEDIO DE LA MAMA IZQUIERDA, YA VISUALIZADA EN MAMOGRAFÍAS ANTERIORES Y LA CUAL NO PRESENTA CAMBIOS SIGNIFICATIVOS.
IMÁGENES NODULARES CON CARACTERES GANGLIONARES EN AMBAS REGIONES PECTOAXILARES.
CONCLUSIÓN:
-  MAMAS CON ÁREAS DENSAS.
- CALCIFICACIONES CON CARACTERES DE BENIGNIDAD EN AMBAS MAMAS.
ECOGRAFÍA MAMARIA REALIZADA EN FECHA 20-03-21 INFORMA QUISTE SIMPLE EN MAMA IZQUIERDA. BI-RADS 2 (Según la ACR).
RECOMENDACIONES:
- SE SUGIERE CONTROLES SEGÚN CRITERIO DEL MÉDICO TRATANTE.